Edad: 60 años
Motivo: Control
Historia familiar: No
Terapia hormonal: No
Última menstruación: hace 10 años
Número de hijos: 3

MAMOGRAFÍA DIGITALIZADA BILATERAL CRÁNEO-CAUDAL Y MEDIO LATERAL OBLÍCUAS
No se observan alteraciones cutáneas ni del pezón.
Las mamas están compuestas por tejido adiposo casi en su totalidad (ACR tipo a).
No se logra apreciar nódulos, asimetrías ni distorsión de la arquitectura parenquimatosa.
No se visualizan calcificaciones sospechosas de malignidad.
Se evidencian calcificaciones redondeadas aisladas en ambas mamas.
Imágenes nodulares con caracteres ganglionares en ambas regiones pectoaxilares.
Sin cambios significativos con respecto a mamografía anterior.
CONCLUSIÓN Y VALORACIÓN:
- Calcificaciones con caracteres benignos en ambas mamas.
- BI-RADS ® 2 (según la ACR).
RECOMENDACIONES:
- Se sugiere control mamográfico anual.